EDAD: 63 años
MOTIVO DEL ESTUDIO: Control
HISTORIA FAMILIAR: No
TRATAMIENTO HORMONAL: No
ÚLTIMA MENSTRUACIÓN: hace 17 años
NÚMERO DE HIJOS: 0
MAMOGRAFÍA DIGITALIZADA BILATERAL CRÁNEO-CAUDAL Y MEDIO LATERAL OBLÍCUAS
No se observan alteraciones cutáneas ni del pezón.
Las mamas están compuestas por tejido adiposo casi en su totalidad (ACR tipo a).
En la mama derecha, CII, plano medio, se visualiza una imagen nodular ovalada, isodensa, circunscrita, de 5 mm de diámetro mayor; y en el CSE, plano posterior, impresiona un área de asimetría focal, la cual requerirá de evaluación complementaria.
No se visualizan calcificaciones sospechosas de malignidad.
Se evidencian calcificaciones vasculares incipientes en ambas mamas.
Imágenes nodulares con caracteres ganglionares en ambas regiones pectoaxilares.
No se cuenta con estudios previos para informe comparativo.
CONCLUSIÓN Y VALORACIÓN:
- Imagen nodular de naturaleza a determinar en la mama derecha.
- Área de asimetría focal en mama derecha.
- Calcificaciones con caracteres benignos en ambas mamas.
- BI-RADS ® 0 (según la ACR). Requerirá de estudio complementario.
RECOMENDACIONES:
- Se sugiere correlación con ecografía mamaria para posterior recategorización.